Edad: 43 años
Indicación: Control
Antecedentes familiares: No
Tratamiento hormonal: No
FUM: hace 3 años
Hijos: 0

MAMOGRAFÍA DIGITALIZADA BILATERAL CRÁNEO-CAUDAL Y MEDIO LATERAL OBLÍCUAS
No se observan alteraciones cutáneas ni del pezón.
Las mamas son muy densas, lo que disminuye la sensibilidad mamográfica (tipo d).
En ambas mamas se visualizan varias opacidades nodulares ovaladas, isodensas, algunas circunscritas y otras de márgenes oscurecidos, que miden entre 3 y 8 mm de diámetro mayor.
No se observan calcificaciones sospechosas.
Se evidencian calcificaciones redondeadas aisladas en ambas mamas.
Imágenes nodulares con caracteres ganglionares en ambas regiones pectoaxilares.
CONCLUSIÓN:
- Mamas densas.
- Opacidades nodulares de naturaleza a determinar em ambas mamas.
- Calcificaciones con caracteres benignos en ambas mamas.
- Bi-rads 0 (según la ACR). Requerirá de estudio complementario.
RECOMENDACIONES:
- Se sugiere ecografía mamaria para posterior recategorización.